EDAD: 48 años
MOTIVO: Mastalgia derecha - Control
ANTECEDENTES FAMILIARES: No
TRATAMIENTO HORMONAL: No
ÚLTIMA MENSTRUACIÓN: este mes
NÚMERO DE HIJOS: 2

MAMOGRAFÍA DIGITALIZADA BILATERAL CRÁNEO-CAUDAL Y MEDIO LATERAL OBLÍCUAS
NO SE OBSERVAN ALTERACIONES CUTÁNEAS NI DEL PEZÓN.
LAS MAMAS SE PRESENTAN HETEROGÉNEAMENTE DENSAS QUE PODRÍA OCULTAR ALGUNOS NÓDULOS PEQUEÑOS (MAMAS TIPO C).
EN AMBAS MAMAS SE VISUALIZAN MÚLTIPLES IMÁGENES NODULARES OVALADAS, ISODENSAS, ALGUNAS CIRCUNSCRITAS Y OTRAS DE MÁRGENES OSCURECIDOS, LAS DE MAYOR TAMAÑO SE UBICAN UNA EN EL CII, PLANO MEDIO DE LA MAMA DERECHA, DE 18 MM DE DIÁMETRO Y LA OTRA, EN EL CSE, PLANO MEDIO DE LA MAMA IZQUIERDA, Y MIDE 10 MM DE DIÁMETRO MAYOR.
NO SE OBSERVAN CALCIFICACIONES SOSPECHOSAS.
SE EVIDENCIAN CALCIFICACIONES PUNTIFORMES AISLADAS EN AMBAS MAMAS.
EN AMBAS REGIONES PECTOAXILARES IMPRESIONA ESTROMA MAMARIO, COMPATIBLE CON MAMA SUPERNUMERARIA TIPO IV (CLASIFICACIÓN DE KAJAVA).
IMÁGENES NODULARES CON CARACTERES GANGLIONARES EN AMBAS REGIONES PECTOAXILARES.
CONCLUSIÓN:
- MAMAS CON ÁREAS DENSAS.
- CALCIFICACIONES CON CARACTERES BENIGNOS EN AMBAS MAMAS.
- IMAGEN SUGERENTE DE MAMA AXILAR BILATERAL.
- IMÁGENES NODULARES EN AMBAS MAMAS, LAS CUALES SEGÚN ECOGRAFÍA MAMARIA REALIZADA EN LA FECHA DE HOY CORRESPONDERÍAN A FORMACIONES NODULARES SÓLIDAS Y QUISTES SIMPLES.
- BI-RADS 3 (Según la ACR).
RECOMENDACIONES:
- SE SUGIERE ECOGRAFÍA MAMARIA EN SEIS MESES Y CONTROL MAMOGRÁFICO ANUAL.